Edad: 58 años
Motivo del estudio: Control
Historia familiar: No
Tratamiento hormonal: No
FUM: hace 12 años
Número de hijos: 2

MAMOGRAFÍA DIGITALIZADA BILATERAL CRÁNEO-CAUDAL Y MEDIO LATERAL OBLÍCUAS
No se observan alteraciones cutáneas ni del pezón.
Las mamas están compuestas por tejido adiposo casi en su totalidad (ACR tipo a).
No se logra apreciar nódulos, asimetrías ni áreas de distorsión parenquimatosa.
Se evidencian calcificaciones puntiformes aisladas en ambas mamas.
No se visualizan calcificaciones sospechosas de malignidad.
Pequeña imagen nodular con carácter ganglionar, en la región pectoaxilar derecha.
Sin cambios significativos con respecto a mamografía anterior.
CONCLUSIÓN:
- Calcificaciones con caracteres benignos en ambas mamas.
- BI-RADS ® 2 (según la ACR).
RECOMENDACIONES:
- Se sugiere control mamográfico anual.